EDAD: 51 años
MOTIVO: Control
ANTECEDENTES FAMILIARES: No
TRATAMIENTO HORMONAL: No
ÚLTIMA MENSTRUACIÓN: este mes
HIJOS: 2

MAMOGRAFÍA DIGITAL BILATERAL CRÁNEO-CAUDAL Y MEDIO LATERAL OBLÍCUAS
NO SE OBSERVAN ALTERACIONES CUTÁNEAS.-
LAS MAMAS SE PRESENTAN HETEROGÉNEAMENTE DENSAS QUE PODRÍA OCULTAR ALGUNOS NÓDULOS PEQUEÑOS (MAMAS TIPO C).-
NO SE OBSERVAN  CALCIFICACIONES SOSPECHOSAS.-
LAS REGIONES PECTOAXILARES ABARCADAS SE PRESENTAN LIBRES.-
SIN CAMBIOS SIGNIFICATIVOS CON RESPECTO A MAMOGRAFÍAS ANTERIORES REALIZADAS EN EL 2018 Y 2020.-
CONCLUSIÓN:
- MAMAS CON ÁREAS DENSAS.-
- BI-RADS 1 (Según la ACR).-
RECOMENDACIONES:
- SE SUGIERE CORRELACIÓN CON ECOGRAFÍA MAMARIA DEBIDO AL PATRÓN MAMOGRÁFICO.-